Edad: 63 años
Motivo: Control
Historia familiar: Hermana(s)
Tratamiento hormonal: No
Última menstruación: hace 18 años
Hijos: 4

MAMOGRAFÍA DIGITAL BILATERAL CRÁNEO-CAUDAL Y MEDIO LATERAL OBLÍCUAS
NO SE OBSERVAN ALTERACIONES CUTÁNEAS NI DEL MAMELÓN.
LAS MAMAS ESTÁN COMPUESTAS POR SECTORES DISPERSOS DE DENSIDAD FIBROGLANDULAR (MAMAS TIPO B).
EN LA UNIÓN DE CUADRANTES EXTERNOS, PLANO ANTERIOR DE LA MAMA IZQUIERDA, SE VISUALIZA UN ÁREA DE ASIMETRÍA FOCAL, LA CUAL REQUERIRÁ DE EVALUACIÓN COMPLEMENTARIA.
NO SE OBSERVAN CALCIFICACIONES SOSPECHOSAS.
SE EVIDENCIAN CALCIFICACIONES VASCULARES INCIPIENTES Y PUNTIFORMES AISLADAS EN AMBAS MAMAS.
IMÁGENES NODULARES CON CARACTERES GANGLIONARES EN AMBAS REGIONES PECTOAXILARES.
CONCLUSIÓN:
- ÁREA DE ASIMETRÍA FOCAL EN MAMA IZQUIERDA.
- CALCIFICACIONES CON CARACTERES BENIGNOS EN AMBAS MAMAS.
- BI-RADS 0 (Según la ACR). Requerirá de imágenes adicionales.
RECOMENDACIONES:
- SE SUGIERE ECOGRAFÍA MAMARIA Y COMPARACIÓN CON ESTUDIOS PREVIOS PARA POSTERIOR RECATEGORIZACIÓN.